Edad: 62 años
Motivo: Primer control
Historia familiar: No
Terapia hormonal: No
Última menstruación: hace 12 años
Número de hijos: 4

MAMOGRAFÍA DIGITAL BILATERAL CRÁNEO-CAUDAL Y MEDIO LATERAL OBLÍCUAS
NO SE OBSERVAN ALTERACIONES CUTÁNEAS NI DEL MAMELÓN.-
LAS MAMAS ESTÁN COMPUESTAS POR SECTORES DISPERSOS DE DENSIDAD FIBROGLANDULAR (MAMAS TIPO B).
NO SE OBSERVAN CALCIFICACIONES SOSPECHOSAS.-
SE VISUALIZAN CALCIFICACIONES PUNTIFORMES AISLADAS EN AMBAS MAMAS.
IMÁGENES NODULARES CON CARACTERES GANGLIONARES DE ASPECTO HABITUAL, EN AMBAS REGIONES PECTOAXILARES.-
CONCLUSIÓN:
- CALCIFICACIONES CON CARACTERES BENIGNOS EN AMBAS MAMAS.-
- BI-RADS 2 (Según la ACR).
RECOMENDACIONES:
- SE SUGIERE CORRELACIÓN CON ECOGRAFÍA MAMARIA Y CONTROL ANUAL.-